Edad: 42 años
Indicación: Control
Historia familiar: No
Tratamiento hormonal: No
FUM: este mes
Hijos: 3

MAMOGRAFÍA DIGITALIZADA BILATERAL CRÁNEO-CAUDAL Y MEDIO LATERAL OBLÍCUAS
No se observan alteraciones cutáneas ni del pezón.
Las mamas se presentan heterogéneamente densas que podría ocultar algunos nódulos pequeños (ACR tipo c).
En la incidencia MLO, región superior, plano anterior de la mama derecha, se visualiza un área de asimetría, de aspecto nodular, de 7 mm de diámetro, la cual requerirá de evaluación complementaria.
No se observan calcificaciones sospechosas.
Se evidencian calcificaciones puntiformes aisladas en ambas mamas.
Imágenes nodulares con caracteres ganglionares en ambas regiones pectoaxilares.
CONCLUSIÓN:
- Mamas con áreas densas.
- Área de asimetría de aspecto nodular en la mama derecha.
- Calcificaciones con caracteres benignos en ambas mamas.
- BI-RADS ® 0 (según la ACR).
RECOMENDACIONES:
- Se sugiere ecografía mamaria para posterior recategorización.